Edad: 63 años
Motivo: Antecedente de reducción mamaria – Control
Historia familiar: No
Tratamiento hormonal: No
FUM: hace 15 años
Hijos: 0

MAMOGRAFÍA DIGITAL BILATERAL CRÁNEO-CAUDAL Y MEDIO LATERAL OBLÍCUAS
LAS MAMAS ESTÁN COMPUESTAS POR SECTORES DISPERSOS DE DENSIDAD FIBROGLANDULAR (MAMAS TIPO B).
NO SE OBSERVAN CALCIFICACIONES SOSPECHOSAS.
SE VISUALIZAN CALCIFICACIONES VASCULARES INCIPIENTES Y PUNTIFORMES AISLADAS EN AMBAS MAMAS.
IMÁGENES NODULARES CON CARACTERES GANGLIONARES EN AMBAS REGIONES PECTOAXILARES.
SIN CAMBIOS SIGNIFICATIVOS CON RESPECTO A MAMOGRAFÍA ANTERIOR REALIZADA EN FECHA 14-01-19 EN ESTE MISMO SERVICIO.
CONCLUSIÓN:
- CALCIFICACIONES CON CARACTERES BENIGNOS EN AMBAS MAMAS.
- BI-RADS 2 (Según la ACR).
RECOMENDACIONES:
- SE SUGIERE CONTROL ANUAL.